Edad: 45 años
Motivo: Control
Antecedentes familiares: Tía(s)
Terapia hormonal: No
FUM: este mes
Hijos: 3

MAMOGRAFÍA DIGITAL BILATERAL CRÁNEO-CAUDAL Y MEDIO LATERAL OBLÍCUAS
NO SE OBSERVAN ALTERACIONES CUTÁNEAS NI DEL MAMELÓN.-
LAS MAMAS SE PRESENTAN HETEROGÉNEAMENTE DENSAS QUE PODRÍA OCULTAR ALGUNOS NÓDULOS PEQUEÑOS (MAMAS TIPO C).-
NO SE OBSERVAN  CALCIFICACIONES SOSPECHOSAS.-
LAS REGIONES PECTOAXILARES ABARCADAS SE PRESENTAN LIBRES.-
CONCLUSIÓN:
- MAMAS CON ÁREAS DENSAS.-
- BI-RADS 1 (Según la ACR).-
RECOMENDACIONES:
- SE SUGIERE CORRELACIÓN CON ECOGRAFÍA MAMARIA DEBIDO AL PATRÓN MAMOGRÁFICO Y CONTROLES SEGÚN CRITERIO DEL MÉDICO TRATANTE.-